Edad: 78 años
Motivo: Control
Historia familiar: Madre
Tratamiento hormonal: No
Última menstruación: hace 33 años
Hijos: 2

MAMOGRAFÍA DIGITAL BILATERAL CRÁNEO-CAUDAL Y MEDIO LATERAL OBLÍCUAS
NO SE OBSERVAN ALTERACIONES CUTÁNEAS NI DEL MAMELÓN.
LAS MAMAS ESTÁN COMPUESTAS POR TEJIDO ADIPOSO CASI EN SU TOTALIDAD (MAMAS TIPO A).
EN EL CSE, PLANO MEDIO DE LA MAMA IZQUIERDA, IMPRESIONA UN ÁREA DE ASIMETRÍA FOCAL, YA VISUALIZADA EN MAMOGRAFÍAS ANTERIORES Y LA CUAL NO PRESENTA CAMBIOS SIGNIFICATIVOS.
NO SE OBSERVAN CALCIFICACIONES SOSPECHOSAS.
SE EVIDENCIAN CALCIFICACIONES VASCULARES, REDONDEADAS Y PUNTIFORMES AISLADAS EN AMBAS MAMAS.
IMÁGENES NODULARES CON CARACTERES GANGLIONARES EN AMBAS REGIONES PECTOAXILARES.
SIN CAMBIOS SIGNIFICATIVOS CON RESPECTO A MAMOGRAFÍAS ANTERIORES REALIZADAS EN EL 2019 Y 2021 EN OTRO SERVICIO.
CONCLUSIÓN:
- ÁREA DE ASIMETRÍA FOCAL, SIN CAMBIOS CON RESPECTO A MAMOGRAFÍAS ANTERIORES.
- CALCIFICACIONES CON CARACTERES BENIGNOS EN AMBAS MAMAS.
- BI-RADS 2 (Según la ACR).
RECOMENDACIONES:
- SE SUGIERE CONTROL MAMOGRÁFICO ANUAL.